Edad: 56 años
Indicación: Control
Antecedentes familiares: No
Tratamiento hormonal: No
Última menstruación: hace 5 años
Número de hijos: 4

MAMOGRAFÍA DIGITAL BILATERAL CRÁNEO-CAUDAL Y MEDIO LATERAL OBLÍCUAS
NO SE OBSERVAN ALTERACIONES CUTÁNEAS NI DEL MAMELÓN.
LAS MAMAS ESTÁN COMPUESTAS POR SECTORES DISPERSOS DE DENSIDAD FIBROGLANDULAR (MAMAS TIPO B).
NO SE OBSERVAN CALCIFICACIONES SOSPECHOSAS.
IMÁGENES NODULARES CON CARACTERES GANGLIONARES EN AMBAS REGIONES PECTOAXILARES.
CONCLUSIÓN:
- MAMOGRAFÍA DENTRO DE LOS PARÁMETROS NORMALES PARA LA EDAD DE LA PACIENTE.
- BI-RADS 1 (Según la ACR).
RECOMENDACIONES:
- SE SUGIERE CONTROL ANUAL.